EDAD: 54 años
MOTIVO DEL ESTUDIO: Formación nodular en mama izquierda por ecografía
ANTECEDENTES FAMILIARES: No
TRATAMIENTO HORMONAL: No
FUM: hace 3 años
NÚMERO DE HIJOS: 4

MAMOGRAFÍA DIGITAL BILATERAL CRÁNEO-CAUDAL Y MEDIO LATERAL OBLÍCUAS
No se observan alteraciones cutáneas ni del pezón.
Las mamas se presentan heterogéneamente densas que podrían ocultar algunos nódulos pequeños (ACR tipo c).
En la incidencia CC, región interna, plano medio de la mama izquierda, impresiona un área de asimetría de aspecto nodular, de 7 mm de diámetro.
No se visualizan calcificaciones sospechosas de malignidad.
Se evidencian calcificaciones puntiformes aisladas en ambas mamas.
Las regiones pectoaxilares abarcadas se presentan libres.
En estudio actual observamos un área de asimetría de aspecto nodular en la mama izquierda, descrita como nódulo bien delimitado en mamografía anterior.
IMPRESIÓN DIAGNÓSTICA Y VALORACIÓN:
- Mamas con áreas densas.
- Calcificaciones con caracteres benignos en ambas mamas.
- Área de asimetría de aspecto nodular en mama izquierda, la cual, por su ubicación, podría corresponder a formación nodular sólida descrita en ecografía mamaria previa. BI-RADS ® 3 (según la ACR).
RECOMENDACIONES:
- Se sugiere control semestral.